Edad: 44 años
Motivo del estudio: Primer control mamográfico
Antecedentes familiares: Prima(s)
Terapia hormonal: No
FUM: este mes
Hijos: 2
MAMOGRAFÍA DIGITAL BILATERAL CRÁNEO-CAUDAL Y MEDIO LATERAL OBLÍCUAS
NO SE OBSERVAN ALTERACIONES CUTÁNEAS NI DEL MAMELÓN.
LAS MAMAS SON MUY DENSAS, LO QUE DISMINUYE LA SENSIBILIDAD MAMOGRÁFICA (MAMAS TIPO D).
EN AMBAS MAMAS IMPRESIONAN ALGUNAS OPACIDADES NODULARES OVALADAS, ISODENSAS Y DE MÁRGENES OSCURECIDOS, QUE MIDEN ENTRE 3 Y 7 MM DE DIÁMETRO MAYOR.
NO SE OBSERVAN CALCIFICACIONES SOSPECHOSAS.
SE VISUALIZAN CALCIFICACIONES PUNTIFORMES AISLADAS EN AMBAS MAMAS.
LAS REGIONES PECTOAXILARES ABARCADAS SE PRESENTAN LIBRES.
CONCLUSIÓN:
- MAMAS DENSAS.
- OPACIDADES NODULARES DE NATURALEZA A DETERMINAR EN AMBAS MAMAS.
- CALCIFICACIONES CON CARACTERES BENIGNOS EN AMBAS MAMAS.
- BI-RADS 0 (Según la ACR). Requerirá de estudio complementario.
RECOMENDACIONES:
- SE SUGIERE ECOGRAFÍA MAMARIA PARA POSTERIOR RECATEGORIZACIÓN.